Edad: 38 años
Motivo del estudio: Nódulos mamarios - Control
Historia familiar: No
Terapia hormonal: No
FUM: este mes
Número de hijos: 1

MAMOGRAFÍA DIGITALIZADA BILATERAL CRÁNEO-CAUDAL Y MEDIO LATERAL OBLÍCUAS
NO SE OBSERVAN ALTERACIONES CUTÁNEAS NI DEL PEZÓN.
LAS MAMAS SE PRESENTAN HETEROGÉNEAMENTE DENSAS QUE PODRÍA OCULTAR ALGUNOS NÓDULOS PEQUEÑOS (MAMAS TIPO C).
EN AMBAS MAMAS SE VISUALIZAN VARIAS IMÁGENES NODULARES, MÁS NUMEROSAS DEL LADO IZQUIERDO, OVALADAS, ISODENSAS, ALGUNAS CIRCUNSCRITAS Y OTRAS DE MÁRGENES OSCURECIDOS, QUE MIDEN ENTRE 4 Y 10 MM DE DIÁMETRO MAYOR.
NO SE OBSERVAN CALCIFICACIONES SOSPECHOSAS.
IMÁGENES NODULARES CON CARACTERES GANGLIONARES EN AMBAS REGIONES PECTOAXILARES.
CONCLUSIÓN:
- MAMAS CON ÁREAS DENSAS.
- IMÁGENES NODULARES DE NATURALEZA A DETERMINAR EN AMBAS MAMAS.
- BI-RADS 0 (Según la ACR). Requerirá de estudio complementario.
RECOMENDACIONES:
- SE SUGIERE ECOGRAFÍA MAMARIA PARA POSTERIOR RECATEGORIZACIÓN.